Edad: 42 años
Indicación: Primer control mamográfico
Historia familiar: No
Tratamiento hormonal: No
Última menstruación: este mes
Hijos: 2
MAMOGRAFÍA DIGITAL BILATERAL CRÁNEO-CAUDAL Y MEDIO LATERAL OBLÍCUAS
NO SE OBSERVAN ALTERACIONES CUTÁNEAS NI DEL MAMELÓN.
LAS MAMAS SON MUY DENSAS, LO QUE DISMINUYE LA SENSIBILIDAD MAMOGRÁFICA (TIPO D).
NO SE OBSERVAN CALCIFICACIONES SOSPECHOSAS.
SE VISUALIZAN CALCIFICACIONES PUNTIFORMES AISLADAS EN AMBAS MAMAS Y UNA ANULAR EN LA MAMA DERECHA.
IMAGEN NODULAR CON CARÁCTER GANGLIONAR EN LA REGIÓN PECTOAXILAR IZQUIERDA.
CONCLUSIÓN:
- MAMAS DENSAS.
- CALCIFICACIONES CON CARACTERES BENIGNOS EN AMBAS MAMAS.
- BI-RADS 2 (Según la ACR).
RECOMENDACIONES:
- SE SUGIERE ECOGRAFÍA MAMARIA DEBIDO AL PATRÓN MAMOGRÁFICO.